EDAD: 39 años
INDICACIÓN: Control
HISTORIA FAMILIAR: Tía(s)
TERAPIA HORMONAL: No
ÚLTIMA MENSTRUACIÓN: este mes
HIJOS: 2
MAMOGRAFÍA DIGITALIZADA BILATERAL CRÁNEO-CAUDAL Y MEDIO LATERAL OBLÍCUAS
NO SE OBSERVAN ALTERACIONES CUTÁNEAS NI DEL PEZÓN.
LAS MAMAS SON MUY DENSAS, LO QUE DISMINUYE LA SENSIBILIDAD MAMOGRÁFICA (MAMAS TIPO D).
NO SE OBSERVAN CALCIFICACIONES SOSPECHOSAS.
SE VISUALIZAN CALCIFICACIONES PUNTIFORMES AISLADAS EN AMBAS MAMAS.
LAS REGIONES PECTOAXILARES ABARCADAS SE PRESENTAN LIBRES.
CONCLUSIÓN:
- MAMAS DENSAS.
- CALCIFICACIONES CON CARACTERES BENIGNOS EN AMBAS MAMAS.
- BI-RADS 2 (Según la ACR).
RECOMENDACIONES:
- SE SUGIERE CORRELACIÓN CON ECOGRAFÍA MAMARIA DEBIDO AL PATRÓN MAMOGRÁFICO.